Edad: 82 años
Indicación: Reducción mamaria bilateral
Antecedentes familiares: Sobrina
Tratamiento hormonal: T4
Última menstruación: hace 32 años
Número de hijos: 2

MAMOGRAFÍA DIGITAL BILATERAL CRÁNEO-CAUDAL Y MEDIO LATERAL OBLÍCUAS
LAS MAMAS SE PRESENTAN HETEROGÉNEAMENTE DENSAS, QUE PODRÍA OCULTAR ALGUNOS NÓDULOS PEQUEÑOS (MAMAS TIPO C).
EN MAMA DERECHA SE VISUALIZA LIGERO ENGROSAMIENTO CUTÁNEO PERIAREOLAR Y UN PATRÓN RETICULAR DIFUSO EN PROBABLE RELACIÓN A EDEMA, NO EVIDENCIADO EN MAMOGRAFÍA ANTERIOR.
SE VISUALIZAN CALCIFICACIONES VASCULARES EN LA MAMA IZQUIERDA, LINEALES GRUESAS EN LA MAMA DERECHA, ANULARES Y REDONDEADAS DIFUSAS EN AMBAS MAMAS.
IMÁGENES NODULARES CON CARACTERES GANGLIONARES EN AMBAS REGIONES PECTOAXILARES.
CONCLUSIÓN:
- MAMA CON ÁREAS DENSAS.
- MAMA DERECHA CON PATRÓN RETICULAR DIFUSO.
- CALCIFICACIONES EN AMBAS MAMAS.
- BI-RADS 2 (Según la ACR).
RECOMENDACIONES:
- SE SUGIERE CORRELACIÓN CON ECOGRAFÍA MAMARIA DEBIDO AL PATRÓN MAMOGRÁFICO.